EDAD: 59 años
MOTIVO DEL ESTUDIO: Control
HISTORIA FAMILIAR: Tía(s)
TERAPIA HORMONAL: No
FUM: hace 25 años
NÚMERO DE HIJOS: 3
MAMOGRAFÍA DIGITAL BILATERAL CRÁNEO-CAUDAL Y MEDIO LATERAL OBLÍCUAS
NO SE OBSERVAN ALTERACIONES CUTÁNEAS NI DEL PEZÓN.
LAS MAMAS ESTÁN COMPUESTAS POR TEJIDO ADIPOSO CASI EN SU TOTALIDAD (MAMAS TIPO A).
NO SE OBSERVAN CALCIFICACIONES SOSPECHOSAS.
SE EVIDENCIAN CALCIFICACIONES PUNTIFORMES AISLADAS EN AMBAS MAMAS.
IMÁGENES NODULARES CON CARACTERES GANGLIONARES EN AMBAS REGIONES PECTOAXILARES.
SIN CAMBIOS SIGNIFICATIVOS CON RESPECTO A MAMOGRAFÍAS ANTERIORES REALIZADAS EN EL 2019, 2020 Y 2021 EN ESTE MISMO SERVICIO.
CONCLUSIÓN:
- CALCIFICACIONES CON CARACTERES BENIGNOS EN AMBAS MAMAS.
- BI-RADS 2 (Según la ACR).
RECOMENDACIONES:
- SE SUGIERE CONTROL MAMOGRÁFICA ANUAL.